Edad: 53 años
Motivo del estudio: Nódulo en mama izquierda por ecografía
Antecedentes familiares: No
Terapia hormonal: No
Última menstruación: hace 5 años
Hijos: 1

MAMOGRAFÍA DIGITALIZADA BILATERAL CRÁNEO-CAUDAL Y MEDIO LATERAL OBLÍCUAS
No se observan alteraciones cutáneas ni del pezón.
Las mamas están compuestas por sectores dispersos de densidad fibroglandular (ACR tipo b).
No se visualizan calcificaciones sospechosas de malignidad.
Imágenes nodulares con caracteres ganglionares en ambas regiones pectoaxilares.
Sin cambios significativos con respecto a mamografía anterior.
Última ecografía mamaria con la que contamos informa nódulo sólido en mama izquierda.
VALORACIÓN:
- En confrontación mamográfica y ecográfica corresponde a BI-RADS ® 0 (según la ACR).
RECOMENDACIONES:
- Se sugiere correlación con ecografía mamaria actualizada y control mamográfico según criterio del médico tratante.